EDAD: 51 años
INDICACIÓN: Control
ANTECEDENTES FAMILIARES: No
TRATAMIENTO HORMONAL: No
HIJOS: 2
MAMOGRAFÍA DIGITAL BILATERAL CRÁNEO-CAUDAL Y MEDIO LATERAL OBLÍCUAS
NO SE OBSERVAN ALTERACIONES CUTÁNEAS NI DEL PEZÓN.
LAS MAMAS SE PRESENTAN HETEROGÉNEAMENTE DENSAS QUE PODRÍA OCULTAR ALGUNOS NÓDULOS PEQUEÑOS (MAMAS TIPO C).
NO SE OBSERVAN CALCIFICACIONES SOSPECHOSAS.
SE VISUALIZAN CALCIFICACIONES PUNTIFORMES AISLADAS EN AMBAS MAMAS.
IMÁGENES NODULARES CON CARACTERES GANGLIONARES EN AMBAS REGIONES PECTOAXILARES.
SIN CAMBIOS SIGNIFICATIVOS CON RESPECTO A MAMOGRAFÍAS ANTERIORES.
CONCLUSIÓN:
- MAMAS CON ÁREAS DENSAS.
- CALCIFICACIONES CON CARACTERES BENIGNOS EN AMBAS MAMAS.
- BI-RADS 2 (Según la ACR).
RECOMENDACIONES:
- SE SUGIERE CORRELACIÓN CON ECOGRAFÍA MAMARIA DEBIDO AL PATRÓN MAMOGRÁFICO.